Edad: 42 años
Motivo: Control
Antecedentes familiares: No
Tratamiento hormonal: No
Última menstruación: el mes pasado
Hijos: 1
MAMOGRAFÍA DIGITALIZADA BILATERAL CRÁNEO-CAUDAL Y MEDIO LATERAL OBLÍCUAS
No se observan alteraciones cutáneas ni del pezón.
Las mamas se presentan heterogéneamente densas que podría ocultar algunos nódulos pequeños (ACR tipo c).
En la incidencia MLO, región superior, plano posterior de la mama izquierda, impresiona un área de asimetría, de aspecto nodular, la cual requerirá de evaluación complementaria.
No se visualizan calcificaciones sospechosas de malignidad.
Imágenes nodulares con caracteres ganglionares en ambas regiones pectoaxilares.
No se cuenta con estudios previos para informe comparativo.
CONCLUSIÓN Y VALORACIÓN:
- Mamas con áreas densas.
- Asimetría nodular en mama izquierda.
- BI-RADS ® 0 (según la ACR). Requerirá de estudio complementario.
RECOMENDACIONES:
- Se sugiere correlación con ecografía mamaria para posterior recategorización.